EDAD: 42 años
MOTIVO: Primer control mamográfico
HISTORIA FAMILIAR: Tía(s)
TERAPIA HORMONAL: No
FUM: el mes pasado
HIJOS: 3
MAMOGRAFÍA DIGITALIZADA BILATERAL CRÁNEO-CAUDAL Y MEDIO LATERAL OBLÍCUAS
NO SE OBSERVAN ALTERACIONES CUTÁNEAS NI DEL PEZÓN.
LAS MAMAS ESTÁN COMPUESTAS POR TEJIDO ADIPOSO CASI EN SU TOTALIDAD (MAMAS TIPO A).
NO SE OBSERVAN CALCIFICACIONES SOSPECHOSAS.
IMAGEN NODULAR VISUALIZADO PARCIALMENTE, CON CARÁCTER GANGLIONAR, EN LA REGIÓN PECTOAXILAR IZQUIERDA.
CONCLUSIÓN:
- MAMOGRAFÍA DENTRO DE LOS PARÁMETROS NORMALES PARA LA EDAD DE LA PACIENTE.
- BI-RADS 1 (Según la ACR).
RECOMENDACIONES:
- SE SUGIERE CONTROL MAMOGRÁFICO ANUAL.